Edad: 62 años
Motivo: Control
Antecedentes familiares: No
Terapia hormonal: No
FUM: hace 4 años
Número de hijos: 3
MAMOGRAFÍA DIGITALIZADA BILATERAL CRÁNEO-CAUDAL Y MEDIO LATERAL OBLÍCUAS
No se observan alteraciones cutáneas ni del pezón.
Las mamas están compuestas por sectores dispersos de densidad fibroglandular (ACR tipo b).
No se logra apreciar nódulos, asimetrías ni áreas de distorsión parenquimatosa.
No se visualizan calcificaciones sospechosas de malignidad.
Imágenes nodulares con caracteres ganglionares en ambas regiones pectoaxilares.
Sin cambios significativos con respecto a mamografía anterior.
Última ecografía mamaria con la que contamos informa mamas ecográficamente normales.
CONCLUSIÓN:
- Mamografía dentro de los parámetros normales para la edad de la paciente.
- BI-RADS ® 1 (según la ACR).
RECOMENDACIONES:
- Se sugiere control mamográfico anual.